Edad: 46 años
Indicación: Control
Historia familiar: No
Terapia hormonal: No
Número de hijos: 4

MAMOGRAFÍA DIGITALIZADA BILATERAL CRÁNEO-CAUDAL Y MEDIO LATERAL OBLÍCUAS
NO SE OBSERVAN ALTERACIONES CUTÁNEAS NI DEL PEZÓN.
LAS MAMAS ESTÁN COMPUESTAS POR SECTORES DISPERSOS DE DENSIDAD FIBROGLANDULAR (MAMAS TIPO B).
EN EL CSE, PLANO MEDIO DE LA MAMA IZQUIERDA, SE EVIDENCIA UN ÁREA DE ASIMETRÍA FOCAL, YA VISUALIZADO EN MAMOGRAFÍA ANTERIOR, Y LA CUAL REQUERIRÁ DE EVALUACIÓN COMPLEMENTARIA.
NO SE OBSERVAN CALCIFICACIONES SOSPECHOSAS.
IMÁGENES NODULARES CON CARACTERES GANGLIONARES EN AMBAS REGIONES PECTOAXILARES.
CONCLUSIÓN:
- ÁREA DE ASIMETRÍA FOCAL EN MAMA IZQUIERDA.
- BI-RADS 0 (Según la ACR). Requerirá de estudio complementario.
RECOMENDACIONES:
- SE SUGIERE ECOGRAFÍA MAMARIA PARA POSTERIOR RECATEGORIZACIÓN.